EDAD: 51 años
MOTIVO DEL ESTUDIO: Control
HISTORIA FAMILIAR: No
TERAPIA HORMONAL: T4
FUM: hace 4 años
HIJOS: 2
MAMOGRAFÍA DIGITALIZADA BILATERAL CRÁNEO-CAUDAL Y MEDIO LATERAL OBLÍCUAS
No se observan alteraciones cutáneas ni del pezón.
Las mamas están compuestas por sectores dispersos de densidad fibroglandular (mamas tipo b).
En la incidencia MLO, unión de cuadrantes, plano posterior de la mama izquierda, se visualiza un área de asimetría, de aspecto nodular, de 9 mm de diámetro mayor, la cual requerirá de evaluación complementaria.
No se observan calcificaciones sospechosas.
Se evidencian calcificaciones redondeadas aisladas en ambas mamas.
Pequeñas imágenes nodulares con caracteres ganglionares, en ambas regiones pectoaxilares.
CONCLUSIÓN:
- Área de asimetría de aspecto nodular, en la mama izquierda.
- Calcificaciones con caracteres benignos en ambas mamas.
- Bi-rads 0 (según la ACR). Requerirá de estudio complementario.
RECOMENDACIONES:
- Se sugiere ecografía mamaria para posterior recategorización.